Edad: 59 años
Motivo del estudio: Control
Antecedentes familiares: Tía(s)
Tratamiento hormonal: No
Última menstruación: hace 4 años

MAMOGRAFÍA DIGITALIZADA BILATERAL CRÁNEO-CAUDAL Y MEDIO LATERAL OBLÍCUAS
No se observan alteraciones cutáneas ni del pezón.
Las mamas están compuestas por tejido adiposo casi en su totalidad (ACR tipo a).
No se visualizan calcificaciones sospechosas de malignidad.
Se evidencian calcificaciones aisladas, con caracteres de benignidad, en ambas mamas.
Imágenes nodulares con caracteres ganglionares en ambas regiones pectoaxilares.
Sin cambios significativos con respecto a mamografía anterior.
CONCLUSIÓN:
- Calcificaciones con caracteres benignos en ambas mamas.
- BI-RADS ® 2 (según la ACR).
RECOMENDACIONES:
- Se sugiere control mamográfico anual.